Edad: 40 años
Motivo del estudio: Control
Antecedentes familiares: No
Tratamiento hormonal: ACO
Última menstruación: el mes pasado
Número de hijos: 1
MAMOGRAFÍA DIGITAL BILATERAL CRÁNEO-CAUDAL Y MEDIO LATERAL OBLÍCUAS
NO SE OBSERVAN ALTERACIONES CUTÁNEAS NI DEL MAMELÓN.
LAS MAMAS SON MUY DENSAS, LO QUE DISMINUYE LA SENSIBILIDAD MAMOGRÁFICA (MAMAS TIPO D).
NO SE OBSERVAN CALCIFICACIONES SOSPECHOSAS.
SE VISUALIZAN CALCIFICACIONES PUNTIFORMES AISLADAS EN AMBAS MAMAS.
LAS REGIONES PECTOAXILARES ABARCADAS SE PRESENTAN LIBRES.
CONCLUSIÓN:
- MAMAS DENSAS.
- CALCIFICACIONES CON CARACTERES BENIGNOS EN AMBAS MAMAS.
- BI-RADS 2 (Según la ACR).
RECOMENDACIONES:
- SE SUGIERE CORRELACIÓN CON ECOGRAFÍA MAMARIA DEBIDO AL PATRÓN MAMOGRÁFICO.